Edad: 48 años
Motivo del estudio: Control
Antecedentes familiares: No
Tratamiento hormonal: No
Última menstruación: hace más de 1 año
Hijos: 2
MAMOGRAFÍA DIGITAL BILATERAL CRÁNEO-CAUDAL Y MEDIO LATERAL OBLÍCUAS
NO SE OBSERVAN ALTERACIONES CUTÁNEAS NI DEL MAMELÓN.
LAS MAMAS ESTÁN COMPUESTAS POR TEJIDO ADIPOSO CASI EN SU TOTALIDAD (TIPO A).
NO SE OBSERVAN CALCIFICACIONES SOSPECHOSAS.
SE VISUALIZAN CALCIFICACIONES REDONDEADAS AISLADAS EN AMBAS MAMAS Y UNA LINEAL GRUESA EN LA MAMA IZQUIERDA.
IMÁGENES NODULARES CON CARACTERES GANGLIONARES, EN AMBAS REGIONES PECTOAXILARES.
SIN CAMBIOS SIGNIFICATIVOS CON RESPECTO A MAMOGRAFÍA ANTERIOR REALIZADA EN FECHA 13-11-19 EN ESTE MISMO SERVICIO.
CONCLUSIÓN:
- CALCIFICACIONES CON CARACTERES BENIGNOS EN AMBAS MAMAS.
- BI-RADS 2 (Según la ACR).
RECOMENDACIONES:
- SE SUGIERE CONTROL MAMOGRÁFICO ANUAL.